Edad: 67 años
Motivo del estudio: Control
Antecedentes familiares: No
Tratamiento hormonal: No
Última menstruación: hace 12 años
Hijos: 3

MAMOGRAFÍA DIGITALIZADA BILATERAL CRÁNEO-CAUDAL Y MEDIO LATERAL OBLÍCUAS
No se observan alteraciones cutáneas ni del pezón.
Las mamas están compuestas por sectores dispersos de densidad fibroglandular (ACR tipo b).
En el CSE, plano medio de la mama izquierda, se observa una pequeña imagen nodular ovalada, isodensa, circunscrita, de 5 mm de diámetro mayor, con caracteres de ganglio linfático intramamario.
Se evidencian calcificaciones vasculares incipientes en ambas mamas.
No se visualizan calcificaciones sospechosas de malignidad.
Las regiones pectoaxilares abarcadas se presentan libres.
Sin cambios significativos con respecto a mamografía anterior.
CONCLUSIÓN Y VALORACIÓN:
- Imagen nodular con carácter de GLI en la mama izquierda.
- Calcificaciones con caracteres benignos en ambas mamas.
- BI-RADS ® 2 (según la ACR).
RECOMENDACIONES:
- Se sugiere control anual.